Edad: 67 años
Motivo: Control
Antecedentes familiares: Madre
Terapia hormonal: No
FUM: hace 17 años
Hijos: 2

MAMOGRAFÍA DIGITAL BILATERAL CRÁNEO-CAUDAL Y MEDIO LATERAL OBLÍCUAS
NO SE OBSERVAN ALTERACIONES CUTÁNEAS NI DEL MAMELÓN.-
LAS MAMAS ESTÁN COMPUESTAS POR TEJIDO ADIPOSO CASI EN SU TOTALIDAD (TIPO A).-
EN EL CSE, PLANO ANTERIOR DE LA MAMA IZQUIERDA, SE VISUALIZA UNA PEQUEÑA IMAGEN NODULAR OVALADA, ISODENSA, CIRCUNSCRIPTA, DE 3 MM DE DIÁMETRO MAYOR, CON CARACTERES DE GANGLIO LINFÁTICO INTRAMAMARIO.-
NO SE OBSERVAN CALCIFICACIONES SOSPECHOSAS.-
SE EVIDENCIAN CALCIFICACIONES VASCULARES INCIPIENTES, ANULARES Y PUNTIFORMES AISLADAS EN AMBAS MAMAS.-
IMÁGENES NODULARES CON CARACTERES GANGLIONARES EN AMBAS REGIONES PECTOAXILARES.-
SIN CAMBIOS SIGNIFICATIVOS CON RESPECTO A MAMOGRAFÍA ANTERIOR DE FECHA 05-11-19.-
CONCLUSIÓN:
- IMAGEN NODULAR CON CARÁCTER DE GLI EN MAMA IZQUIERDA.-
- CALCIFICACIONES CON CARACTERES BENIGNOS EN AMBAS MAMAS.-
- BI-RADS 2 (Según la ACR).
RECOMENDACIONES:
- SE SUGIERE CONTROLES HABITUALES.-